Edad: 58 años
Indicación: Cancer de colon
Historia familiar: No
Terapia hormonal: No
FUM: hace 9 años
Número de hijos: 3
MAMOGRAFÍA DIGITALIZADA BILATERAL CRÁNEO-CAUDAL Y MEDIO LATERAL OBLÍCUAS
No se observan alteraciones cutáneas ni del pezón.
Las mamas están compuestas por sectores dispersos de densidad fibroglandular (mamas tipo b).
En el CSI, plano posterior de la mama izquierda, se visualiza una pequeña imagen nodular ovalada, isodensa, circunscrita, de 5 mm de diámetro mayor, con calcificaciones redondeadas asociadas.
No se observan calcificaciones sospechosas.
Se evidencian calcificaciones redondeadas aisladas en ambas mamas.
Imágenes nodulares con caracteres ganglionares en ambas regiones pectoaxilares.
CONCLUSIÓN:
- Imagen nodular compatible con fibroadenoma calcificado en mama izquierda.
- Calcificaciones con caracteres benignos en ambas mamas.
- Bi-rads 2 (según la ACR).
RECOMENDACIONES:
- Se sugiere correlación con ecografía mamaria y control mamográfico anual.